EDAD: 52 años
MOTIVO: Cancer de tiroides
ANTECEDENTES FAMILIARES: No
TERAPIA HORMONAL: T4
ÚLTIMA MENSTRUACIÓN: hace 10 años
HIJOS: 1

MAMOGRAFÍA DIGITALIZADA BILATERAL CRÁNEO-CAUDAL Y MEDIO LATERAL OBLÍCUAS
No se observan alteraciones cutáneas ni del pezón.
Las mamas están compuestas por sectores dispersos de densidad fibroglandular (ACR tipo b).
En ambas mamas se visualizan dos imágenes nodulares ovaladas, isodensas, circunscritas, una en la incidencia MLO, unión de cuadrantes, plano posterior de la mama derecha, de 6 mm de diámetro, con calcificaciones asociadas, y la otra, en el CII, plano medio de la mama izquierda, y mide 7 mm de diámetro mayor, ya delimitadas en mamografía anterior y sin cambios significativos.
No se observan calcificaciones sospechosas de malignidad.
Se evidencian calcificaciones puntiformes aisladas en ambas mamas y vasculares incipientes y una anular en la mama izquierda.
Imágenes nodulares con caracteres ganglionares en ambas regiones pectoaxilares, los del lado izquierdo parcialmente visualizados.
CONCLUSIÓN Y VALORACIÓN:
- Imágenes nodulares en ambas mamas, las cuales, según ecografía mamaria previa, corresponderían a nódulos sólidos sugerentes de fibroadenomas.
- Calcificaciones con caracteres benignos en ambas mamas.
- BI-RADS ® 2 (según la ACR).
RECOMENDACIONES:
- Se sugiere control anual.